Edad: 71 años
Motivo: Primer control mamográfico
Historia familiar: No
Terapia hormonal: No
Última menstruación: hace 23 años
Hijos: 6
MAMOGRAFÍA DIGITALIZADA BILATERAL CRÁNEO-CAUDAL Y MEDIO LATERAL OBLÍCUAS
No se observan alteraciones cutáneas ni del pezón.
Las mamas están compuestas por tejido adiposo casi en su totalidad (ACR tipo a).
No se visualizan calcificaciones sospechosas de malignidad.
Se evidencian calcificaciones vasculares en ambas mamas.
Imagen nodular visualizado parcialmente, con carácter ganglionar, en la región pectoaxilar izquierda.
No se cuenta con estudios previos para informe comparativo.
CONCLUSIÓN:
- Calcificaciones con caracteres benignos en ambas mamas.
- BI-RADS ® 2 (según la ACR).
RECOMENDACIONES:
- Se sugiere control mamográfico anual.